Edad: 59 años
Motivo del estudio: Control
Antecedentes familiares: No
Terapia hormonal: No
Última menstruación: hace 3 años
Hijos: 3
MAMOGRAFÍA DIGITALIZADA BILATERAL CRÁNEO-CAUDAL Y MEDIO LATERAL OBLÍCUAS
No se observan alteraciones cutáneas ni del pezón.
Las mamas están compuestas por sectores dispersos de densidad fibroglandular (ACR tipo b).
Se evidencian calcificaciones puntiformes aisladas en ambas mamas.
No se visualizan calcificaciones sospechosas de malignidad.
Imágenes nodulares con caracteres ganglionares en ambas regiones pectoaxilares.
No se cuenta con estudios anteriores para informe comparativo.
CONCLUSIÓN Y VALORACIÓN:
- Calcificaciones con caracteres benignos en ambas mamas.
- BI-RADS ® 2 (según la ACR).
RECOMENDACIONES:
- Se sugiere control anual.